Edad: 38 años
Motivo: Cx de mama izquierda por nódulo hace 6 meses
Antecedentes familiares: No
Terapia hormonal: No
Última menstruación: el mes pasado
Hijos: 1
MAMOGRAFÍA DIGITAL BILATERAL CRÁNEO-CAUDAL Y MEDIO LATERAL OBLÍCUAS
LAS MAMAS SE PRESENTAN HETEROGÉNEAMENTE DENSAS QUE PODRÍAN OCULTAR ALGUNOS NÓDULOS PEQUEÑOS, OBSERVÁNDOSE MAYOR CONFLUENCIA ESTROMAL EN AMBAS REGIONES RETROAREOLARES (MAMAS TIPO C).-
NO SE OBSERVAN CALCIFICACIONES SOSPECHOSAS.
IMÁGENES NODULARES VISUALIZADAS PARCIALMENTE, CON CARACTERES GANGLIONARES, EN AMBAS REGIONES PECTOAXILARES.-
EN ESTUDIO ACTUAL NO EVIDENCIAMOS IMAGEN NODULAR EN MAMA IZQUIERDA DESCRITA EN MAMOGRAFÍA ANTERIOR DE FECHA 27-07-19.-
CONCLUSIÓN:
- MAMAS CON ÁREAS DENSAS.-
- BI-RADS 1 (Según la ACR).-
RECOMENDACIONES:
- SE SUGIERE CORRELACIÓN CON ECOGRAFÍA MAMARIA DEBIDO AL PATRÓN MAMOGRÁFICO.-